Edad: 58 años
Motivo del estudio: Cirugía conservadora de mama derecha
Historia familiar: Hermana(s)
Terapia hormonal: No
FUM: hace 8 años
Número de hijos: 2
MAMOGRAFÍA DIGITALIZADA BILATERAL CRÁNEO-CAUDAL Y MEDIO LATERAL OBLÍCUAS
Las mamas se presentan heterogéneamente densas que podría ocultar algunos nódulos pequeños (ACR tipo c).
En el CSE de la mama derecha, impresiona un área de distorsión de la arquitectura parenquimatosa, asociada a engrosamiento cutáneo periareolar, a correlacionar con antecedente quirúrgico de la paciente.
En el plano medio-posterior de la mama izquierda, se observan dos opacidades nodulares ovaladas, isodensas y de márgenes oscurecidos, de aproximadamente 10 mm de diámetro mayor cada una.
Se evidencian calcificaciones vasculares incipientes en ambas mamas.
No se visualizan calcificaciones sospechosas de malignidad.
Imágenes nodulares con caracteres ganglionares, en la región pectoaxilar izquierda.
No se cuenta con estudios previos para informe comparativo.
CONCLUSIÓN Y VALORACIÓN:
- Mamas con áreas densas.
- Área de distorsión parenquimatosa en mama derecha, en probable relación a cambios posquirúrgicos.
- Opacidades nodulares de naturaleza a determinar en mama izquierda.
- Calcificaciones con caracteres benignos en ambas mamas.
- BI-RADS ® 0 (según la ACR). Requerirá de imágenes adicionales.
RECOMENDACIONES:
- Se sugiere correlación con ecografía mamaria y/o con estudios anteriores para posterior recategorización.